Edad: 41 años
Motivo del estudio: Nódulo palpable en mama derecha
Antecedentes familiares: No
Terapia hormonal: No
FUM: este mes
Número de hijos: 2

MAMOGRAFÍA DIGITALIZADA BILATERAL CRÁNEO-CAUDAL Y MEDIO LATERAL OBLÍCUAS
No se observan alteraciones cutáneas ni del pezón.
Las mamas se presentan heterogéneamente densas que podría ocultar algunos nódulos pequeños (ACR tipo c).
En la región retroareolar de la mama derecha, y mejor visualizada en la incidencia CC, llama la atención imagen nodular ovalada, isodensa, circunscrita, de 22 mm de diámetro mayor.
En ambas mamas impresionan algunas áreas de asimetrías, de aspecto nodular, las cuales requerirán de evaluación complementaria.
No se visualizan calcificaciones sospechosas de malignidad.
Imágenes nodulares con caracteres ganglionares en ambas regiones pectoaxilares.
No se cuenta con estudios previos para informe comparativo.
CONCLUSIÓN Y VALORACIÓN:
- Mamas con áreas densas.
- Imagen nodular retroareolar derecha, de naturaleza a determinar.
- Asimetrías nodulares bilaterales.
- BI-RADS ® 0 (según la ACR). Requerirá de estudio complementario.
RECOMENDACIONES:
- Se sugiere ecografía mamaria para posterior recategorización.